Edad: 72 años
Motivo: Control
Antecedentes familiares: No
Terapia hormonal: T4
FUM: hace 19 años
Hijos: 5
MAMOGRAFÍA DIGITALIZADA BILATERAL CRÁNEO-CAUDAL Y MEDIO LATERAL OBLÍCUAS
No se observan alteraciones cutáneas ni del pezón.
Las mamas están compuestas por tejido adiposo casi en su totalidad (ACR tipo a).
En la unión de cuadrantes, plano medio de la mama izquierda, se observa una pequeña opacidad nodular redondeada, isodensa, circunscrita, de 5 mm de diámetro.
Se evidencian calcificaciones puntiformes aisladas en ambas mamas.
No se visualizan calcificaciones sospechosas de malignidad.
Imágenes nodulares con caracteres ganglionares, en ambas regiones pectoaxilares.
No se cuenta con estudios previos para informe comparativo.
IMPRESIÓN DIAGNÓSTICA Y VALORACIÓN:
- Opacidad nodular, de naturaleza a determinar, en la mama izquierda.
- Calcificaciones con caracteres benignos en ambas mamas.
- BI-RADS ® 0 (según la ACR). Requerirá de estudio complementario.
RECOMENDACIONES:
- Se sugiere correlación con ecografía mamaria para posterior recategorización.